Edad: 66 años
Indicación: Control
Historia familiar: Tía(s)
Tratamiento hormonal: No
Última menstruación: hace 19 años
Hijos: 3
MAMOGRAFÍA DIGITALIZADA BILATERAL CRÁNEO-CAUDAL Y MEDIO LATERAL OBLÍCUAS
No se observan alteraciones cutáneas ni del pezón.
Las mamas están compuestas por sectores dispersos de densidad fibroglandular (ACR tipo b).
No se visualizan calcificaciones sospechosas.
Se evidencian calcificaciones vasculares incipientes en ambas mamas y una redondeada aislada en la mama izquierda.
Imágenes nodulares con caracteres ganglionares en ambas regiones pectoaxilares, algunos parcialmente visualizados.
Sin cambios significativos con respecto a mamografía anterior.
CONCLUSIÓN:
- Calcificaciones con caracteres benignos en ambas mamas.
- BI-RADS ® 2 (según la ACR).
RECOMENDACIONES:
- Se sugiere control mamográfico anual.